EDAD: 46 años
MOTIVO: Control
ANTECEDENTES FAMILIARES: Hermana(s)
TRATAMIENTO HORMONAL: No
ÚLTIMA MENSTRUACIÓN: hace 9 años
NÚMERO DE HIJOS: 4

MAMOGRAFÍA DIGITALIZADA BILATERAL CRÁNEO-CAUDAL Y MEDIO LATERAL OBLÍCUAS
No se observan alteraciones cutáneas ni del pezón.
Las mamas se presentan heterogéneamente densas que podría ocultar algunos nódulos pequeños (ACR tipo c).
Se evidencian calcificaciones puntiformes difusas en ambas mamas, sin cambios significativos con respecto a mamografía anterior.
En la región pectoaxilar derecha, impresiona estroma mamario escaso, compatible con mama supernumeraria Tipo IV (clasificación de Kajava).
Imágenes nodulares con caracteres ganglionares en ambas regiones pectoaxilares.
CONCLUSIÓN Y VALORACIÓN:
- Mamas con áreas densas.
- Calcificaciones puntiformes difusas en ambas mamas.
- Imagen sugerente de mama axilar derecha.
- BI-RADS ® 2 (según la ACR).
RECOMENDACIONES:
- Se sugiere correlación con ecografía mamaria debido al patrón mamográfico.